Edad: 59 años
Motivo: Control
Historia familiar: Madre
Terapia hormonal: No
FUM: hace 14 años
Número de hijos: 4
MAMOGRAFÍA DIGITALIZADA BILATERAL CRÁNEO-CAUDAL Y MEDIO LATERAL OBLÍCUAS
No se observan alteraciones cutáneas ni del pezón.
Las mamas se presentan heterogéneamente densas que podría ocultar algunos nódulos pequeños (ACR tipo c).
Se evidencian calcificaciones vasculares incipientes en ambas mamas y anulares difusas en la mama derecha.
No se visualizan calcificaciones sospechosas de malignidad.
Imágenes nodulares con caracteres ganglionares en la región pectoaxilar derecha.
Sin cambios significativos con respecto a mamografía anterior.
CONCLUSIÓN Y VALORACIÓN:
- Mamas con áreas densas.
- Calcificaciones con caracteres benignos en ambas mamas.
- BI-RADS ® 2 (según la ACR).
RECOMENDACIONES:
- Se sugiere correlación con ecografía mamaria debido al patrón mamográfico.